Edad: 50 años
Motivo: Control
Historia familiar: No
Terapia hormonal: No
FUM: hace 2 años
Número de hijos: 2
MAMOGRAFÍA DIGITALIZADA BILATERAL CRÁNEO-CAUDAL Y MEDIO LATERAL OBLÍCUAS
No se observan alteraciones cutáneas ni del pezón.
Las mamas están compuestas por sectores dispersos de densidad fibroglandular (ACR tipo b).
En la unión de cuadrantes superiores, plano medio de la mama izquierda, impresiona una opacidad nodular ovalada, isodensa y de margen oscurecidos, de 6 mm de diámetro mayor, no descrita en mamografía anterior.
Se evidencian calcificaciones vasculares incipientes en ambas mamas.
No se visualizan calcificaciones sospechosas de malignidad.
Imágenes nodulares con caracteres ganglionares, en ambas regiones pectoaxilares.
CONCLUSIÓN Y VALORACIÓN:
- Opacidad nodular de naturaleza a determinar en la mama izquierda.
- Calcificaciones con caracteres benignos en ambas mamas.
- BI-RADS ® 0 (según la ACR). Requerirá de estudio complementario.
RECOMENDACIONES:
- Se sugiere ecografía mamaria para posterior recategorización.